EDAD: 58 años
MOTIVO: Control
HISTORIA FAMILIAR: No
TERAPIA HORMONAL: No
FUM: hace 2 años
HIJOS: 3
MAMOGRAFÍA DIGITALIZADA BILATERAL CRÁNEO-CAUDAL Y MEDIO LATERAL OBLÍCUAS
NO SE OBSERVAN ALTERACIONES CUTÁNEAS NI DEL MAMELÓN.
LAS MAMAS ESTÁN COMPUESTAS POR SECTORES DISPERSOS DE DENSIDAD FIBROGLANDULAR (MAMAS TIPO B).
NO SE OBSERVAN CALCIFICACIONES SOSPECHOSAS.
SE VISUALIZAN CALCIFICACIONES PUNTIFORMES AISLADAS EN AMBAS MAMAS.
IMÁGENES NODULARES CON CARACTERES GANGLIONARES EN AMBAS REGIONES PECTOAXILARES.
SIN CAMBIOS SIGNIFICATIVOS CON RESPECTO A MAMOGRAFÍA ANTERIOR REALIZADA EN FECHA 08-05-21 EN ESTE MISMO SERVICIO.
OBS: EN LA INCIDENCIAS DEL LADO IZQUIERDO SE EVIDENCIAN MÚLTIPLES IMÁGENES DENSAS LINEALES Y PUNTIFORMES, QUE CORRESPONDERÍAN A DEFECTOS ARTEFACTUALES.
CONCLUSIÓN:
- CALCIFICACIONES CON CARACTERES BENIGNOS EN AMBAS MAMAS.
- BI-RADS 2 (Según la ACR).
RECOMENDACIONES:
- SE SUGIERE CORRELACIÓN CON ECOGRAFÍA MAMARIA Y CONTROL MAMOGRÁFICO ANUAL.